Edad: 50 años
Motivo del estudio: Mama derecha inflamada
Historia familiar: Abuela(s)
Tratamiento hormonal: No
FUM: el mes pasado
Número de hijos: 2
MAMOGRAFÍA DIGITAL BILATERAL CRÁNEO-CAUDAL Y MEDIO LATERAL OBLÍCUAS
LAS MAMAS SON MUY DENSAS, LO QUE DISMINUYE LA SENSIBILIDAD MAMOGRÁFICA (TIPO D).
EN LA UNIÓN DE CUADRANTES SUPERIORES, PLANO ANTERIOR-MEDIO DE LA MAMA DERECHA, IMPRESIONA UN ÁREA DE ASIMETRÍA FOCAL, LA CUAL PODRÍA CORRESPONDER A UNA SUPERPOSICIÓN ESTROMAL Y REQUERIRÁ DE EVALUACIÓN COMPLEMENTARIA.
NO SE OBSERVAN CALCIFICACIONES SOSPECHOSAS.
SE VISUALIZAN CALCIFICACIONES PUNTIFORMES AISLADAS EN AMBAS MAMAS.
IMÁGENES NODULARES CON CARACTERES GANGLIONARES EN LA REGIÓN PECTOAXILAR IZQUIERDA.
CONCLUSIÓN:
- MAMAS DENSAS.
- ÁREA DE ASIMETRÍA FOCAL EN MAMA DERECHA.
- CALCIFICACIONES CON CARACTERES BENIGNOS EN LA MAMA IZQUIERDA.
- BI-RADS 0 (Según la ACR).
RECOMENDACIONES:
- SE SUGIERE ECOGRAFÍA MAMARIA PARA POSTERIOR RECATEGORIZACIÓN.